EDAD: 60 años
MOTIVO DEL ESTUDIO: Control
HISTORIA FAMILIAR: No
TRATAMIENTO HORMONAL: No
FUM: hace 12 años
NÚMERO DE HIJOS: 1

MAMOGRAFÍA DIGITALIZADA BILATERAL CRÁNEO-CAUDAL Y MEDIO LATERAL OBLÍCUAS
No se observan alteraciones cutáneas ni del pezón.
Las mamas están compuestas por sectores dispersos de densidad fibroglandular (mamas tipo b).
En la unión de cuadrantes internos, plano medio de la mama izquierda, se visualiza una imagen nodular ovalada, isodensa y de márgenes oscurecidos, de 6 mm de diámetro mayor.
No se observan calcificaciones sospechosas.
Se evidencian calcificaciones redondeadas aisladas en ambas mamas.
Imágenes nodulares con caracteres ganglionares, en ambas regiones pectoaxilares.
CONCLUSIÓN:
- Imagen nodular de naturaleza a determinar en la mama izquierda.
- Calcificaciones con caracteres benignos en ambas mamas.
- Bi-rads 0 (según la ACR). Requerirá de estudio complementario.
RECOMENDACIONES:
- Se sugiere ecografía mamaria para posterior recategorización.